Edad: 65 años
Indicación: Control
Historia familiar: No
Terapia hormonal: T4
Última menstruación: hace 11 años
Número de hijos: 4

MAMOGRAFÍA DIGITAL BILATERAL CRÁNEO-CAUDAL Y MEDIO LATERAL OBLÍCUAS
NO SE OBSERVAN ALTERACIONES CUTÁNEAS NI DEL MAMELÓN.
LAS MAMAS ESTÁN COMPUESTAS POR TEJIDO ADIPOSO CASI EN SU TOTALIDAD (MAMAS TIPO A).
EN EL CSE DE AMBAS MAMAS, SE VISUALIZAN DOS IMÁGENES NODULARES OVALADAS, ISODENSAS, CIRCUNSCRITAS, LA DEL LADO DERECHO EN EL PLANO POSTERIOR, DE 5 MM, Y LA DEL LADO IZQUIERDO EN EL PLANO MEDIO, DE 7 MM DE DIÁMETRO MAYOR, CON CARACTERES DE GANGLIOS LINFÁTICOS INTRAMAMARIOS.
NO SE OBSERVAN CALCIFICACIONES SOSPECHOSAS.
SE EVIDENCIAN CALCIFICACIONES VASCULARES INCIPIENTES EN AMBAS MAMAS.
IMÁGENES NODULARES CON CARACTERES GANGLIONARES EN AMBAS REGIONES PECTOAXILARES.
SIN CAMBIOS SIGNIFICATIVOS CON RESPECTO A MAMOGRAFÍAS ANTERIORES REALIZADAS EN 2029 Y 2020 EN ESTE MISMO SERVICIO.
CONCLUSIÓN:
- IMÁGENES NODULARES CON CARACTERES DE GLI EN AMBAS MAMAS.
- CALCIFICACIONES CON CARACTERES BENIGNOS EN AMBAS MAMAS.
- BI-RADS 2 (Según la ACR).
RECOMENDACIONES:
- SE SUGIERE CONTROL MAMOGRÁFICO ANUAL.